Edad: 44 años
Motivo del estudio: Control
Historia familiar: Abuela(s)
Terapia hormonal: No
FUM: el mes pasado

MAMOGRAFÍA DIGITAL BILATERAL CRÁNEO-CAUDAL Y MEDIO LATERAL OBLÍCUAS
NO SE OBSERVAN ALTERACIONES CUTÁNEAS NI DEL MAMELÓN.
LAS MAMAS SON MUY DENSAS, LO QUE DISMINUYE LA SENSIBILIDAD MAMOGRÁFICA (MAMAS TIPO D).
NO SE OBSERVAN CALCIFICACIONES SOSPECHOSAS.
IMÁGENES NODULARES CON CARACTERES GANGLIONARES, EN AMBAS REGIONES PECTOAXILARES.
SIN CAMBIOS SIGNIFIATIVOS CON RESPECTO A MAMOGRAFÍA ANTERIOR REALIZADA EN FECHA 20-08-17 EN ESTE MISMO SERVICIO.
CONCLUSIÓN:
- MAMAS DENSAS.
- BI-RADS 1 (Según la ACR).
RECOMENDACIONES:
- SE SUGIERE CORRELACIÓN CON ECOGRAFÍA MAMARIA DEBIDO AL PATRÓN MAMOGRÁFICO.